Edad: 51 años
Motivo del estudio: Control – Antec. de Cx en mama derecha por nódulo
Antecedentes familiares: No
Tratamiento hormonal: No
FUM: hace 12 años
Número de hijos: 3
MAMOGRAFÍA DIGITAL BILATERAL CRÁNEO-CAUDAL Y MEDIO LATERAL OBLÍCUAS
IMPRESIONA PEZÓN UMBILICADO IZQUIERDO.
LAS MAMAS ESTÁN COMPUESTAS POR SECTORES DISPERSOS DE DENSIDAD FIBROGLANDULAR, OBSERVÁNDOSE MAYOR CONFLUENCIA ESTROMAL EN AMBAS REGIONES RETROAREOLARES (MAMAS TIPO B).
NO SE OBSERVAN CALCIFICACIONES SOSPECHOSAS.
SE EVIDENCIAN CALCIFICACIONES PUNTIFORMES AISLADAS EN AMBAS MAMAS.
IMÁGENES NODULARES VISUALIZADAS PARCIALMENTE, CON CARACTERES GANGLIONARES, EN AMBAS REGIONES PECTOAXILARES.
CONCLUSIÓN:
- CALCIFICACIONES CON CARACTERES BENIGNOS EN AMBAS MAMAS.-
- BI-RADS 2 (Según la ACR).
RECOMENDACIONES:
- SE SUGIERE CORRELACIÓN CON ECOGRAFÍA MAMARIA Y CONTROL ANUAL.-